Edad: 47 años
Motivo del estudio: Primer control mamográfico
Antecedentes familiares: No
Terapia hormonal: ACO y T4
Última menstruación: hace 4 meses
Número de hijos: 2
MAMOGRAFÍA DIGITAL BILATERAL CRÁNEO-CAUDAL Y MEDIO LATERAL OBLÍCUAS
NO SE OBSERVAN ALTERACIONES CUTÁNEAS NI DEL MAMELÓN.
LAS MAMAS ESTÁN COMPUESTAS POR SECTORES DISPERSOS DE DENSIDAD FIBROGLANDULAR (MAMAS TIPO B).
NO SE OBSERVAN CALCIFICACIONES SOSPECHOSAS.
SE VISUALIZAN CALCIFICACIONES PUNTIFORMES AISLADAS EN AMBAS MAMAS.
IMAGEN NODULAR VISUALIZADA PARCIALMENTE, CON CARÁCTER GANGLIONAR, EN LA REGIÓN PECTOAXILAR DERECHA.
CONCLUSIÓN:
- CALCIFICACIONES CON CARACTERES BENIGNOS EN AMBAS MAMAS.
- BI-RADS 2 (Según la ACR).
RECOMENDACIONES:
- SE SUGIERE CORRELACIÓN CON ECOGRAFÍA MAMARIA Y CONTROL MAMOGRÁFICO ANUAL.